Edad: 49 años
Motivo del estudio: Control
Antecedentes familiares: Madre
Terapia hormonal: No
FUM: el mes pasado
Hijos: 2

MAMOGRAFÍA DIGITAL BILATERAL CRÁNEO-CAUDAL Y MEDIO LATERAL OBLÍCUAS
NO SE OBSERVAN ALTERACIONES CUTÁNEAS NI DEL MAMELÓN.
LAS MAMAS SE PRESENTAN HETEROGÉNEAMENTE DENSAS QUE PODRÍA OCULTAR ALGUNOS NÓDULOS PEQUEÑOS (MAMAS TIPO C).
EN AMBAS MAMAS SE VISUALIZAN VARIAS IMÁGENES NODULARES OVALADAS, ISODENSAS Y DE MÁRGENES OSCURECIDOS, LA DE MAYOR TAMAÑO SE UBICA EN LA UNIÓN DE CUADRANTES INFERIORES, PLANO ANTERIOR-MEDIO DE LA MAMA DERECHA, Y MIDE 20 MM DE DIÁMETRO MAYOR.
NO SE OBSERVAN CALCIFICACIONES SOSPECHOSAS.
SE VIDENCIAN CALCIFICACIONES PUNTIFORMES AISLADAS EN AMBAS MAMAS.
LAS REGIONES PECTOAXILARES ABARCADAS SE PRESENTAN LIBRES.
CONCLUSIÓN:
- MAMAS CON ÁREAS DENSAS.
- IMÁGENES NODULARES DE NATURALEZA A DETERMINAR EN AMBAS MAMAS.
- CALCIFICACIONES CON CARACTERES BENIGNOS EN AMBAS MAMAS.
- BI-RADS 0 (Según la ACR). Requerirá de estudio complementario.
RECOMENDACIONES:
- SE SUGIERE ECOGRAFÍA MAMARIA PARA POSTERIOR RECATEGORIZACIÓN.